Edad: 59 años
Motivo: Control
Antecedentes familiares: No
Terapia hormonal: No
FUM: hace 18 años
Hijos: 1

MAMOGRAFÍA DIGITALIZADA BILATERAL CRÁNEO-CAUDAL Y MEDIO LATERAL OBLÍCUAS
No se observan alteraciones cutáneas ni del pezón.
Las mamas están compuestas por sectores dispersos de densidad fibroglandular (ACR tipo b).
En el CSE, plano posterior de la mama derecha, se observan al menos tres imágenes nodulares ovaladas, isodensas, circunscritas, que miden entre 3 y 5 mm de diámetro mayor, ya delimitadas en mamografía anterior, con caracteres de ganglios linfáticos intramamarios.
Se evidencian calcificaciones vasculares incipientes y anulares aisladas en ambas mamas.
No se visualizan calcificaciones sospechosas de malignidad.
Imágenes nodulares con caracteres ganglionares, en ambas regiones pectoaxilares.
CONCLUSIÓN Y VALORACIÓN:
- Imágenes nodulares con caracteres de GLI en la mama derecha.
- Calcificaciones con caracteres benignos en ambas mamas.
- BI-RADS ® 2 (según la ACR).
RECOMENDACIONES:
- Se sugiere control anual.